Edad: 46 años
Indicación: Control
Antecedentes familiares: No
Terapia hormonal: Antic
Última menstruación: hace 1 año
Número de hijos: 4
MAMOGRAFÍA DIGITALIZADA BILATERAL CRÁNEO-CAUDAL Y MEDIO LATERAL OBLÍCUAS
No se observan alteraciones cutáneas ni del pezón.
Las mamas están compuestas por sectores dispersos de densidad fibroglandular (ACR tipo b).
En ambas mamas impresionan algunas áreas de asimetrías, de aspecto nodular, ya delimitadas en mamografía anterior.
No se visualizan calcificaciones sospechosas de malignidad.
Imágenes nodulares con caracteres ganglionares en ambas regiones pectoaxilares.
CONCLUSIÓN Y VALORACIÓN:
- Asimetrías nodulares bilaterales.
- BI-RADS ® 0 (según la ACR). Requerirá de estudio complementario.
RECOMENDACIONES:
- Se sugiere correlación con ecografía mamaria para posterior recategorización.